Edad: 63 años
Motivo del estudio: Control
Historia familiar: No
Terapia hormonal: No
FUM: hace 5 años
Número de hijos: 0
MAMOGRAFÍA DIGITAL BILATERAL CRÁNEO-CAUDAL Y MEDIO LATERAL OBLÍCUAS
NO SE OBSERVAN ALTERACIONES CUTÁNEAS NI DEL MAMELÓN.
LAS MAMAS ESTÁN COMPUESTAS POR SECTORES DISPERSOS DE DENSIDAD FIBROGLANDULAR (TIPO B).
EN EL CSE, PLANO MEDIO DE LA MAMA IZQUIERDA, IMPRESIONA UN ÁREA DE ASIMETRÍA FOCAL, LA CUAL PODRÍA CORRESPONDER A UNA SUPERPOSICIÓN ESTROMAL Y LA CUAL REQUERIRÁ DE EVALUACIÓN COMPLEMENTARIA.
EN EL CSE, PLANO POSTERIOR DE LA MAMA DERECHA, SE VISUALIZA UNA PEQUEÑA IMAGEN NODULAR OVALADA, ISODENSA, CIRCUNSCRIPTA, DE 4 MM DE DIÁMETRO MAYOR, CON CARACTERES DE GANGLIO LINFÁTICO INTRAMAMARIO.
NO SE OBSERVAN CALCIFICACIONES SOSPECHOSAS.
SE EVIDENCIAN CALCIFICACIONES PUNTIFORMES AISLADAS EN AMBAS MAMAS.
IMÁGENES NODULARES CON CARACTERES GAGNLIONARES EN AMBAS REGIONES PECTOAXILARES.
SIN CAMBIOS SIGNIFICATIVOS CON RESPECTO A MAMOGRAFÍA ANTERIOR DEL 22-10-18.
CONCLUSIÓN:
- ÁREA DE ASIMETRÍA FOCAL EN LA MAMA IZQUIERDA.
- IMAGEN NODULAR CON CARÁCTER DE GLI EN MAMA DERECHA.
- CALCIFICACIONES CON CARACTERES BENIGNOS EN AMBAS MAMAS.
- BI-RADS 0 (Según la ACR). Requerirá de estudio complementario.
RECOMENDACIONES:
- SE SUGIERE ECOGRAFÍA MAMARIA PARA POSTERIOR RECATEGORIZACIÓN.